Edad: 44 años
Motivo: Control
Historia familiar: Tía(s)
Tratamiento hormonal: No
Última menstruación: hace 2 años
Hijos: 3

MAMOGRAFÍA DIGITAL BILATERAL CRÁNEO-CAUDAL Y MEDIO LATERAL OBLÍCUAS
NO SE OBSERVAN ALTERACIONES CUTÁNEAS NI DEL MAMELÓN.
LAS MAMAS ESTÁN COMPUESTAS POR SECTORES DISPERSOS DE DENSIDAD FIBROGLANDULAR (MAMAS TIPO B).
NO SE OBSERVAN CALCIFICACIONES SOSPECHOSAS.
SE VISUALIZA CALCIFICACIONES PUNTIFORMES AISLADAS EN AMBAS MAMAS.
LAS REGIONES PECTOAXILARES ABARCADAS SE PRESENTAN LIBRES.
SIN CAMBIOS SIGNIFICATIVOS CON RESPECTO A MAMOGRAFÍA ANTERIOR REALIZADA EN FECHA 12-06-18 EN ESTE MISMO SERVICIO.
CONCLUSIÓN:
- CALCIFICACIONES CON CARACTERES BENIGNOS EN AMBAS MAMAS.
- BI-RADS 2 (Según la ACR).
RECOMENDACIONES:
- SE SUGIERE CONTROL MAMOGRÁFICO ANUAL.